Edad: 55 años
Motivo del estudio: Primer control mamográfico
Historia familiar: No
Terapia hormonal: No
Última menstruación: hace 2 años
Número de hijos: 3

MAMOGRAFÍA DIGITALIZADA BILATERAL CRÁNEO-CAUDAL Y MEDIO LATERAL OBLÍCUAS
No se observan alteraciones cutáneas ni del pezón.
Las mamas se presentan heterogéneamente densas que podría ocultar algunos nódulos pequeños (ACR tipo c).
Se evidencian calcificaciones puntiformes aisladas en ambas mamas.
No se visualizan calcificaciones sospechosas de malignidad.
Imágenes nodulares con caracteres ganglionares en ambas regiones pectoaxilares.
No se cuenta con mamografía anterior para informe comparativo.
CONCLUSIÓN Y VALORACIÓN:
- Mamas con áreas densas.
- Calcificaciones con caracteres benignos en ambas mamas.
Ecografía mamaria informa mamas ecográficamente normales.
- BI-RADS ® 2 (según la ACR).
RECOMENDACIONES:
- Se sugiere control anual.